Edad: 32 años
Motivo: Control
Historia familiar: Madre
Terapia hormonal: ACI
FUM: el mes pasado
Hijos: 2

MAMOGRAFÍA DIGITAL BILATERAL CRÁNEO-CAUDAL Y MEDIO LATERAL OBLÍCUAS
NO SE OBSERVAN ALTERACIONES CUTÁNEAS NI DEL MAMELÓN.
LAS MAMAS SON MUY DENSAS, LO QUE DISMINUYE LA SENSIBILIDAD MAMOGRÁFICA (MAMAS TIPO D).
NO SE OBSERVAN CALCIFICACIONES SOSPECHOSAS.
SE VISUALIZAN CALCIFICACIONES VASCULARES INCIPIENTES EN AMBAS MAMAS.
EN AMBAS REGIONES PECTOAXILARES IMPRESIONA ESTROMA MAMARIO ESCASO, COMPATIBLE CON MAMA SUPERNUMERARIA TIPO IV (CLASIFICACIÓN DE KAJAVA).
IMÁGENES NODULARES CON CARACTERES GANGLIONARES EN AMBAS REGIONES PECTOAXILARES.
CONCLUSIÓN:
- MAMAS DENSAS.
- CALCIFICACIONES CON CARACTERES BENIGNOS EN AMBAS MAMAS.
- IMAGEN SUGERENTE DE MAMA AXILAR BILATERAL.
- BI-RADS 2 (Según la ACR).
RECOMENDACIONES:
- SE SUGIERE ECOGRAFÍA MAMARIA DEBIDO AL PATRÓN MAMOGRÁFICO.